Edad: 71 años
Motivo del estudio: Control
Antecedentes familiares: Tía(s)
Terapia hormonal: No
Última menstruación: hace 29 años
Número de hijos: 0

MAMOGRAFÍA DIGITALIZADA BILATERAL CRÁNEO-CAUDAL Y MEDIO LATERAL OBLÍCUAS
Las mamas están compuestas por sectores dispersos de densidad fibroglandular (ACR tipo b).
En la unión de cuadrantes, plano medio de la mama izquierda, impresiona un área de asimetría focal, la cual podría corresponder a una superposición estromal, y requerirá de evaluación complementaria.
Se evidencian calcificaciones vasculares incipientes y redondeadas aisladas en ambas mamas.
Imágenes nodulares con caracteres ganglionares en ambas regiones pectoaxilares.
No se cuenta con estudios anteriores para informe comparativo.
CONCLUSIÓN Y VALORACIÓN:
- Área de asimetría focal en mama izquierda.
- Calcificaciones con caracteres benignos en ambas mamas.
- BI-RADS ® 0 (según la ACR).
RECOMENDACIONES:
- Se sugiere correlación con ecografía mamaria para posterior recategorización.